Edad: 52 años
Motivo del estudio: Nódulos bilaterales conocidos - Control
Historia familiar: No
Terapia hormonal: No
FUM: hace 3 años
Número de hijos: 3
MAMOGRAFÍA DIGITAL BILATERAL CRÁNEO-CAUDAL Y MEDIO LATERAL OBLÍCUAS
NO SE OBSERVAN ALTERACIONES CUTÁNEAS NI DEL MAMELÓN.-
LAS MAMAS SE PRESENTAN HETEROGÉNEAMENTE DENSAS QUE PODRÍA OCULTAR ALGUNOS NÓDULOS PEQUEÑOS (MAMAS TIPO C).-
EN LA UNIÓN DE CUADRANTES INFERIORES, PLANO ANTERIOR DE LA MAMA IZQUIERDA, SE VISUALIZA UNA IMAGEN NODULAR REDONDEADA, ISODENSA, CIRCUNSCRITA, DE 11 MM DE DIÁMETRO, LA CUAL REQUERIRÁ DE EVALUACIÓN ECOGRÁFICA COMPLEMENTARIA.-
NO SE OBSERVAN  CALCIFICACIONES SOSPECHOSAS.-
SE EVIDENCIAN CALCIFICACIONES PUNTIFORMES AISLADAS EN AMBAS AMMAS.
IMÁGENES NODULARES VISUALIZADAS PARCIALMENTE, CON CARACTERES GANGLIONARES, EN AMBAS REGIONES PECTOAXILARES.-
CONCLUSIÓN:
- MAMAS CON ÁREAS DENSAS.-
- IMAGEN NODULAR DE NATURALEZA A DETERMINAR EN MAMA IZQUIERDA.-
- CALCIFICACIONES CON CARACTERES BENIGNOS EN AMBAS MAMAS.-
- BI-RADS 0 (Según la ACR). Requerirá de imágenes adicionales.-
RECOMENDACIONES:
- SE SUGIERE CORRELACIÓN CON ECOGRAFÍA MAMARIA Y CON ESTUDIOS ANTERIORES.-